Edad: 41 años
Indicación: Implante mamario
Antecedentes familiares: No
Terapia hormonal: No
Hijos: 0
MAMOGRAFÍA DIGITAL BILATERAL CRÁNEO-CAUDAL Y MEDIO LATERAL OBLÍCUAS
Mamas con prótesis de ubicación retropectoral.
Las mamas se presentan heterogéneamente densas, lo que podría ocultar algunos nódulos pequeños (ACR tipo d).
Los implantes se presentan íntegros, sin deformaciones ni desplazamientos.
No se evidencian calcificaciones sospechosas.
Imágenes nodulares con caracteres ganglionares en ambas regiones pectoaxilares.
Sin cambios significativos con respecto a mamografía anterior.
CONCLUSIÓN:
- Mamas con prótesis.
- Mamas con áreas densas.
-  BI-RADS 2 (Según la ACR).
RECOMENDACIONES:
- Se sugiere correlación con ecografía mamaria debido al patrón mamográfico y control mamográfico anual.